EDAD: 40 años
MOTIVO: Primer control mamográfico
ANTECEDENTES FAMILIARES: Tía(s)
TRATAMIENTO HORMONAL: No
ÚLTIMA MENSTRUACIÓN: el mes pasado
HIJOS: 0

MAMOGRAFÍA DIGITALIZADA BILATERAL CRÁNEO-CAUDAL Y MEDIO LATERAL OBLÍCUAS
No se observan alteraciones cutáneas ni del pezón.
Las mamas se presentan heterogéneamente densas que podría ocultar algunos nódulos pequeños (ACR tipo c).
No se visualizan calcificaciones sospechosas de malignidad.
Imágenes nodulares con caracteres ganglionares, en ambas regiones pectoaxilares.
Ecografía mamaria con la que contamos informa mamas ecográficamente normales.
IMPRESIÓN DIAGNOSTICA Y VALORACIÓN:
- Mamas con áreas densas.
- BI-RADS ® 1 (según la ACR).
RECOMENDACIONES:
- Se sugiere control anual.